Edad: 63 años
Indicación: Control
Historia familiar: No
Tratamiento hormonal: No
Última menstruación: hace 13 años
Número de hijos: 2

MAMOGRAFÍA DIGITALIZADA BILATERAL CRÁNEO-CAUDAL Y MEDIO LATERAL OBLÍCUAS
No se observan alteraciones cutáneas ni del pezón.
Las mamas están compuestas por tejido adiposo casi en su totalidad (tipo a).
No se observan calcificaciones sospechosas.
Se evidencian calcificaciones puntiformes aisladas en ambas mamas.
Imágenes nodulares con caracteres ganglionares, en ambas regiones pectoaxilares.
CONCLUSIÓN:
- Calcificaciones con caracteres benignos en ambas mamas.
- Bi-rads 2 (según la ACR).
RECOMENDACIONES:
- Se sugiere control mamográfico anual.